Edad: 49 años
Motivo del estudio: Control
Antecedentes familiares: Tía(s)
Tratamiento hormonal: No
Última menstruación: el mes pasado
MAMOGRAFÍA DIGITALIZADA BILATERAL CRÁNEO-CAUDAL Y MEDIO LATERAL OBLÍCUAS
No se observan alteraciones cutáneas ni del pezón.
Las mamas están compuestas por sectores dispersos de densidad fibroglandular (ACR tipo b).
No se visualizan calcificaciones sospechosas de malignidad.
Se evidencian calcificaciones puntiformes aisladas en ambas mamas.
En ambas regiones pectoaxilares impresiona estroma mamario escaso, compatible con mama supernumeraria Tipo IV (clasificación de Kajava).
Imágenes nodulares con caracteres ganglionares en ambas regiones pectoaxilares.
No contamos con mamografía previa para informe comparativo.
Ecografía mamaria anterior informa mama aberrante de localización axilar bilateral.
CONCLUSIÓN:
- Calcificaciones con caracteres benignos en ambas mamas.
- Imagen compatible con mama axilar bilateral.
- BI-RADS ® 2 (según la ACR).
RECOMENDACIONES:
- Se sugiere control anual.